Edad: 44 años
Indicación: Control
Historia familiar: No
Tratamiento hormonal: No
Última menstruación: el mes pasado
Número de hijos: 2

MAMOGRAFÍA DIGITAL BILATERAL CRÁNEO-CAUDAL Y MEDIO LATERAL OBLÍCUAS
NO SE OBSERVAN ALTERACIONES CUTÁNEAS NI DEL MAMELÓN.
LAS MAMAS SE PRESENTAN HETEROGÉNEAMENTE DENSAS QUE PODRÍA OCULTAR ALGUNOS NÓDULOS PEQUEÑOS (MAMAS TIPO C).
EN EL CSE, PLANO POSTERIOR DE LA MAMA IZQUIERDA, MEJOR DELIMITADA EN LA INCIDENCIA MLO, SE VISUALIZA UNA IMAGEN NODULAR OVALADA, ISODENSA, CIRCUNSCRITA, DE 7 MM DE DIÁMETRO MAYOR, CON CARACTERES DE GANGLIO LINFÁTICO INTRAMAMARIO.
NO SE OBSERVAN CALCIFICACIONES SOSPECHOSAS.
SE EVIDENCIAN CALCIFICACIONES VASCULARES INCIPIENTES Y PUNTIFORMES AISLADAS EN AMBAS MAMAS.
PEQUEÑA IMAGEN NODULAR CON CARÁCTER GANGLIONAR, EN LA REGIÓN PECTOAXILAR IZQUIERDA.
SIN CAMBIOS SIGNIFICATIVOS CON RESPECTO A MAMOGRAFÍA ANTERIORES REALIZADAS EN EL 2019 Y 2020 EN ESTE MISMO SERVICIO.
CONCLUSIÓN:
- MAMAS CON ÁREAS DENSAS.
- IMAGEN NODULAR CON CARÁCTER DE GLI EN MAMA IZQUIERDA.
- CALCIFICACIONES CON CARACTERES BENIGNOS EN AMBAS MAMAS.
- BI-RADS 2 (Según la ACR).
RECOMENDACIONES:
- SE SUGIERE CORRELACIÓN CON ECOGRAFÍA MAMARIA DEBIDO AL PATRÓN MAMOGRÁFICO.